Edad: 56 años
Motivo: Reducción mamaria bilateral
Antecedentes familiares: No
Terapia hormonal: No
FUM: hace 14 años
Número de hijos: 4

MAMOGRAFÍA DIGITALIZADA BILATERAL CRÁNEO-CAUDAL Y MEDIO LATERAL OBLÍCUAS
Las mamas están compuestas por sectores dispersos de densidad fibroglandular (mamas tipo b).
En ambas mamas impresionan retracciones cutáneas con áreas de ligera distorsión de la arquitectura parenquimatosa, a correlacionar con antecedente quirúrgico.
No se observan calcificaciones sospechosas.
Se visualizan calcificaciones redondeadas aisladas en ambas mamas.
Imagen nodular con carácter ganglionar, en la región pectoaxilar derecha.
Ecografía mamaria previa informa mamas ecográficamente normales.
CONCLUSIÓN:
- Áreas de distorsión parenquimatosa en ambas mamas, en probable relación a cambios posquirúrgicos.
- Calcificaciones con caracteres benignos en ambas mamas.
- Bi-rads 2 (según la ACR).
RECOMENDACIONES:
- Se sugiere control anual.